Edad: 58 años
Motivo: Control
Historia familiar: No
Tratamiento hormonal: No
Última menstruación: hace 10 años
Hijos: 2

MAMOGRAFÍA DIGITALIZADA BILATERAL CRÁNEO-CAUDAL Y MEDIO LATERAL OBLÍCUAS
No se observan alteraciones cutáneas ni del pezón.
Las mamas están compuestas por sectores dispersos de densidad fibroglandular (ACR tipo b).
En la unión de cuadrantes externos, plano medio de la mama izquierda, impresiona una opacidad nodular ovalada, isodensa y de márgenes oscurecidos, de 6 mm de diámetro mayor.
No se visualizan calcificaciones sospechosas de malignidad.
Se evidencian calcificaciones vasculares incipientes en ambas mamas y redondeadas aisladas en la mama izquierda.
Imágenes nodulares con caracteres ganglionares en ambas regiones pectoaxilares, el del lado izquierdo parcialmente visualizado.
No se cuenta con estudios anteriores para informe comparativo.
CONCLUSIÓN Y VALORACIÓN:
- Opacidad nodular de naturaleza a determinar en la mama izquierda.
- Calcificaciones con caracteres benignos en ambas mamas.
- BI-RADS ® 0 (según la ACR).
RECOMENDACIONES:
- Se sugiere correlación con ecografía mamaria para posterior recategorización.